EDAD: 42 años
INDICACIÓN: Control
HISTORIA FAMILIAR: No
TRATAMIENTO HORMONAL: No
FUM: hace 10 años
NÚMERO DE HIJOS: 2

MAMOGRAFÍA DIGITAL BILATERAL CRÁNEO-CAUDAL Y MEDIO LATERAL OBLÍCUAS
NO SE OBSERVAN ALTERACIONES CUTÁNEAS NI DEL MAMELÓN.
LAS MAMAS SE PRESENTAN HETEROGÉNEAMENTE DENSAS QUE PODRÍAN OCULTAR ALGUNOS NÓDULOS PEQUEÑOS (MAMAS TIPO C).
EN LA UNIÓN DE CUADRANTES SUPERIORES, PLANO MEDIO-POSTERIOR DE LA MAMA DERECHA, SE VISUALIZA UN ÁREA DE ASIMETRÍA FOCAL, SUGERENTE DE ESTUDIO COMPLEMENTARIO PARA DESCARTAR NÓDULO O SUPERPOSICIÓN ESTROMAL.
NO SE OBSERVAN CALCIFICACIONES SOSPECHOSAS.
SE EVIDENCIAN CALCIFICACIONES PUNTIFORMES AISLADAS EN AMBAS MAMAS Y UNA REDONDEADA EN LA MAMA IZQUIERDA.
LAS REGIONES PECTOAXILARES ABARCADAS SE PRESENTAN LIBRES.
CONCLUSIÓN:
- MAMAS CON ÁREAS DENSAS.
- ÁREA DE ASIMETRÍA FOCAL EN MAMA DERECHA.
- CALCIFICACIONES CON CARACTERES BENIGNOS EN AMBAS MAMAS.
- BI-RADS 0 (Según la ACR). Requerirá de estudio complementario.
RECOMENDACIONES:
- SE SUGIERE ECOGRAFÍA MAMARIA PARA POSTERIOR RECATEGORIZACIÓN.